Edad: 45 años
Indicación: Paciente refiere nódulo palpable en mama derecha
Antecedentes familiares: No
Terapia hormonal: No
Última menstruación: el mes pasado
Número de hijos: 3
MAMOGRAFÍA DIGITALIZADA BILATERAL CRÁNEO-CAUDAL Y MEDIO LATERAL OBLÍCUAS
No se observan alteraciones cutáneas ni del pezón.
Las mamas son muy densas, lo que disminuye la sensibilidad mamográfica (ACR tipo d).
En ambas mamas impresionan algunas áreas de asimetrías, de aspecto nodular, las cuales requerirán de evaluación complementaria.
Se visualizan calcificaciones redondeadas difusas en ambas mamas.
Las regiones pectoaxilares abarcadas se presentan libres.
No se cuenta con estudios previos para informe comparativo.
IMPRESIÓN DIAGNÓSTICA Y VALORACIÓN:
- Mamas densas.
- Asimetrías nodulares bilaterales.
- Calcificaciones difusas en ambas mamas.
- BI-RADS ® 0 (según la ACR). Requerirá de estudio complementario.
RECOMENDACIONES:
- Se sugiere ecografía mamaria para posterior recategorización.